Edad: 56 años
Motivo del estudio: Control
Antecedentes familiares: Tía(s)
Terapia hormonal: T4
FUM: hace 2 años
Número de hijos: 2
MAMOGRAFÍA DIGITALIZADA BILATERAL CRÁNEO-CAUDAL Y MEDIO LATERAL OBLÍCUAS
NO SE OBSERVAN ALTERACIONES CUTÁNEAS NI DEL PEZÓN.
LAS MAMAS ESTÁN COMPUESTAS POR SECTORES DISPERSOS DE DENSIDAD FIBROGLANDULAR (MAMAS TIPO B).
NO SE OBSERVAN CALCIFICACIONES SOSPECHOSAS.
SE VISUALIZAN CALCIFICACIONES ANULARES Y REDONDEADAS AISLADAS EN AMBAS MAMAS.
IMÁGENES NODULARES CON CARACTERES GANGLIONARES, EN AMBAS REGIONES PECTOAXILARES.
SIN CAMBIOS SIGNIFICATIVOS CON RESPECTO A MAMOGRAFÍA ANTERIOR.
CONCLUSIÓN:
- CALCIFICACIONES CON CARACTERES BENIGNOS EN AMBAS MAMAS.
- BI-RADS 2 (Según la ACR).
RECOMENDACIONES:
- SE SUGIERE CONTROL MAMOGRÁFICO ANUAL.